Edad: 64 años
Motivo del estudio: Control
Historia familiar: No
Tratamiento hormonal: No
Última menstruación: hace 23 años
Hijos: 6

MAMOGRAFÍA DIGITALIZADA BILATERAL CRÁNEO-CAUDAL Y MEDIO LATERAL OBLÍCUAS
No se observan alteraciones cutáneas ni del pezón.
Las mamas están compuestas por tejido adiposo casi en su totalidad (ACR tipo a).
No se visualizan calcificaciones sospechosas de malignidad.
Se evidencian calcificaciones vasculares incipientes en ambas mamas.
Imagen nodular con carácter ganglionar, en la región pectoaxilar derecha.
Sin cambios significativos con respecto a mamografía anterior.
CONCLUSIÓN:
- Calcificaciones con caracteres benignos en ambas mamas.
- BI-RADS ® 2 (según la ACR).
RECOMENDACIONES:
- Se sugiere control mamográfico anual.